Edad: 42 años
Motivo: Control
Historia familiar: No
Tratamiento hormonal: No
Última menstruación: el mes pasado
Hijos: 0
MAMOGRAFÍA DIGITAL BILATERAL CRÁNEO-CAUDAL Y MEDIO LATERAL OBLÍCUAS
NO SE OBSERVAN ALTERACIONES CUTÁNEAS NI DEL MAMELÓN.
LAS MAMAS ESTÁN COMPUESTAS POR SECTORES DISPERSOS DE DENSIDAD FIBROGLANDULAR (MAMAS TIPO B).
NO SE OBSERVAN CALCIFICACIONES SOSPECHOSAS.
SE VISUALIZAN CALCIFICACIONES PUNTIFORMES AISLADAS EN AMBAS MAMAS.
IMÁGENES NODULARES CON CARACTERES GANGLIONARES, EN AMBAS REGIONES PECTOAXILARES.
SIN CAMBIOS SIGNIFICATIVOS CON RESPECTO A MAMOGRAFÍA ANTERIOR REALIZADA EN FECHA 18-01-19 EN ESTE MISMO SERVICIO.
CONCLUSIÓN:
- CALCIFICACIONES CON CARACTERES BENIGNOS EN AMBAS MAMAS.
- BI-RADS 2 (Según la ACR).
RECOMENDACIONES:
- SE SUGIERE CORRELACIÓN CON ECOGRAFÍA MAMARIA Y CONTROL MAMOGRÁFICO ANUAL.